Edad: 53 años
Motivo: Control
Historia familiar: No
Tratamiento hormonal: T4
FUM: hace 8 años
Hijos: 5

MAMOGRAFÍA DIGITALIZADA BILATERAL CRÁNEO-CAUDAL Y MEDIO LATERAL OBLÍCUAS
No se observan alteraciones cutáneas. Impresiona pezón umbilicado izquierdo.
Las mamas están compuestas por sectores dispersos de densidad fibroglandular (ACR tipo b).
No se visualizan calcificaciones sospechosas de malignidad.
Se evidencian calcificaciones puntiformes aisladas en ambas mamas.
Imagen nodular con carácter ganglionar, en la región pectoaxilar derecha.
No se cuenta con estudios anteriores para informe comparativo.
CONCLUSIÓN Y VALORACIÓN:
- Calcificaciones con caracteres benignos en ambas mamas.
- BI-RADS ® 2 (según la ACR).
RECOMENDACIONES:
- Se sugiere control anual.